Edad: 37 años
Motivo del estudio: Control
Historia familiar: No
Tratamiento hormonal: No
FUM: este mes
MAMOGRAFÍA DIGITAL BILATERAL CRÁNEO-CAUDAL Y MEDIO LATERAL OBLÍCUAS
LAS MAMAS SE PRESENTAN HETEROGÉNEAMENTE DENSAS QUE PODRÍA OCULTAR ALGUNOS NÓDULOS PEQUEÑOS (MAMAS TIPO C).
EN LA REGIÓN RETROAREOLAR, PLANO MEDIO DE LA MAMA DERECHA, IMPRESIONA UNA IMAGEN NODULAR OVALADA, ISODENSA Y DE MÁRGENES OSCURECIDOS, DE 15 MM DE DIÁMETRO MAYOR, LA CUAL REQUERIRÁ DE EVALUACIÓN ECOGRÁFICA.
EN LA INCIDENCIA CC, REGIÓN INTERNA, PLANO MEDIO DE LA MAMA IZQUIERDA, SE VISUALIZA UN ÁREA DE ASIMETRÍA DE DENSIDAD, LA CUAL PODRÍA CORRESPONDER A UNA SUPERPOSICIÓN ESTROMAL.
NO SE OBSERVAN CALCIFICACIONES SOSPECHOSAS.
IMÁGENES NODULARES VISUALIZADOS PARCIALMENTE, CON CARACTERES GANGLIONARES, EN AMBAS REGIONES PECTOAXILARES.
CONCLUSIÓN:
- MAMAS CON ÁREAS DENSAS.
- IMAGEN NODULAR DE NATURALEZA A DETERMINAR EN MAMA DERECHA.
- ÁREA DE DENSIDAD ASIMÉTRICA EN MAMA IZQUIERDA.
- BI-RADS 0 (Según la ACR). Requerirá de estudio complementario.
RECOMENDACIONES:
- SE SUGIERE ECOGRAFÍA MAMARIA PARA POSTERIOR RECATEGORIZACIÓN.